EDAD: 53 años
MOTIVO: Control
HISTORIA FAMILIAR: No
TRATAMIENTO HORMONAL: No
FUM: hace 5 años
HIJOS: 0

MAMOGRAFÍA DIGITALIZADA BILATERAL CRÁNEO-CAUDAL Y MEDIO LATERAL OBLÍCUAS
No se observan alteraciones cutáneas ni del pezón.
Las mamas se presentan heterogéneamente densas en ambas regiones retroareolares, que podrían ocultar algunos nódulos pequeños, el resto de las dos mamas se compone de sectores dispersos de densidad fibroglandular (ACR tipo c).
No se visualizan calcificaciones sospechosas de malignidad.
Se evidencian calcificaciones puntiformes aisladas en la mama derecha.
Las regiones pectoaxilares abarcadas se presentan libres.
No se cuenta con estudios previos para informe comparativo.
IMPRESIÓN DIAGNÓSTICA Y VALORACIÓN:
- Mamas con áreas densas.
- Calcificaciones con caracteres benignos en la mama derecha.
- BI-RADS ® 2 (según la ACR).
RECOMENDACIONES:
- Se sugiere correlación con ecografía mamaria debido al patrón mamográfico y control mamográfico anual.